EDAD: 47 años
MOTIVO: Control
HISTORIA FAMILIAR: No
TRATAMIENTO HORMONAL: ACO
FUM: este mes
HIJOS: 2

MAMOGRAFÍA DIGITALIZADA BILATERAL CRÁNEO-CAUDAL Y MEDIO LATERAL OBLÍCUAS
Las mamas están compuestas por sectores dispersos de densidad fibroglandular (ACR tipo b).
En región periareolar izquierda, impresiona retracción cutánea, con ligera distorsión de la arquitectura parenquimatosa retroareolar, a correlacionar con antecedente de la paciente.
Se evidencian calcificaciones puntiformes aisladas en ambas mamas.
No se visualizan calcificaciones sospechosas de malignidad.
Imágenes nodulares con caracteres ganglionares en ambas regiones pectoaxilares.
Región pectoaxilar derecha ligeramente prominente, a expensas de tejido adiposo.
Última ecografía mamaria con la que contamos informa mamas ecográficamente normales.
VALORACIÓN:
- BI-RADS ® 2 (según la ACR).
RECOMENDACIONES:
- Se sugiere correlación con ecografía mamaria actualizada y control mamográfico anual.